Edad: 63 años
Motivo: Control
Historia familiar: No
Tratamiento hormonal: No
Última menstruación: hace 9 años
Número de hijos: 2
MAMOGRAFÍA DIGITALIZADA BILATERAL CRÁNEO-CAUDAL Y MEDIO LATERAL OBLÍCUAS
No se observan alteraciones cutáneas ni del pezón.
Las mamas están compuestas por sectores dispersos de densidad fibroglandular (mamas tipo b).
No se observan calcificaciones sospechosas.
Se visualizan calcificaciones redondeadas aisladas en ambas mamas.
Las regiones pectoaxilares abarcadas se presentan libres.
CONCLUSIÓN:
- Calcificaciones con caracteres benignos en ambas mamas.
- Bi-rads 2 (según la ACR).
RECOMENDACIONES:
- Se sugiere control mamográfico anual.